Edad: 41 años
Motivo del estudio: Paciente refiere nódulo palpable en la mama derecha
Antecedentes familiares: No
Tratamiento hormonal: Mirena
FUM: hace 1 año
Número de hijos: 2
MAMOGRAFÍA DIGITALIZADA BILATERAL CRÁNEO-CAUDAL Y MEDIO LATERAL OBLÍCUAS
No se observan alteraciones cutáneas ni del pezón.
Las mamas se presentan heterogéneamente densas que podría ocultar algunos nódulos pequeños (mamas tipo c).
No se observan calcificaciones sospechosas.
Se visualizan calcificaciones anulares en ambas mamas.
Imágenes nodulares con caracteres ganglionares en ambas regiones pectoaxilares.
CONCLUSIÓN:
- Mamas con áreas densas.
- Calcificaciones con caracteres benignos en ambas mamas.
- Bi-rads 2 (según la ACR).
RECOMENDACIONES:
- Se sugiere correlación con ecografía mamaria debido al patrón mamográfico.